Edad: 67 años
Motivo del estudio: Primer control mamográfico
Historia familiar: Sobrina
Terapia hormonal: No
Última menstruación: hace 15 años
Hijos: 6

MAMOGRAFÍA DIGITALIZADA BILATERAL CRÁNEO-CAUDAL Y MEDIO LATERAL OBLÍCUAS
NO SE OBSERVAN ALTERACIONES CUTÁNEAS. IMPRESIONA PEZÓN UMBILICADO BILATERAL.
LAS MAMAS SE PRESENTAN HETEROGÉNEAMENTE DENSAS QUE PODRÍA OCULTAR ALGUNOS NÓDULOS PEQUEÑOS (MAMAS TIPO C).
NO SE OBSERVAN CALCIFICACIONES SOSPECHOSAS.
SE VISUALIZAN CALCIFICACIONES VASCULARES EN AMBAS MAMAS Y UNA ANULAR EN LA MAMA DERECHA.
IMÁGENES NODULARES CON CARACTERES GANGLIONARES EN AMBAS REGIONES PECTOAXILARES.
CONCLUSIÓN:
- MAMAS CON ÁREAS DENSAS.
- CALCIFICACIONES CON CARACTERES BENIGNOS EN AMBAS MAMAS.
- BI-RADS 2 (Según la ACR).
RECOMENDACIONES:
- SE SUGIERE CORRELACIÓN CON ECOGRAFÍA MAMARIA DEBIDO AL PATRÓN MAMOGRÁFICO Y CONTROL MAMOGRÁFICO ANUAL.